Edad: 47 años
Indicación: Control
Antecedentes familiares: Madre
Terapia hormonal: No
Última menstruación: este mes
Hijos: 1

MAMOGRAFÍA DIGITALIZADA BILATERAL CRÁNEO-CAUDAL Y MEDIO LATERAL OBLÍCUAS
No se observan alteraciones cutáneas ni del pezón.
Las mamas se presentan heterogéneamente densas que podría ocultar algunos nódulos pequeños (ACR tipo c).
En ambas mamas impresionan algunas áreas de asimetrías, de aspecto nodular, no descritas en mamografía anterior.
Se evidencian calcificaciones puntiformes aisladas en ambas mamas.
No se visualizan calcificaciones sospechosas de malignidad.
Las regiones pectoaxilares abarcadas se presentan libres.
IMPRESIÓN DIAGNÓSTICA Y VALORACIÓN:
- Mamas con áreas densas.
- Asimetrías nodulares bilaterales.
- Calcificaciones con caracteres benignos en ambas mamas.
- BI-RADS ® 0 (según la ACR). Requerirá de estudio complementario.
RECOMENDACIONES:
- Se sugiere correlación con ecografía mamaria para posterior recategorización.